Edad: 61 años
Indicación: Control
Antecedentes familiares: No
Terapia hormonal: No
FUM: hace 15 años
Hijos: 3
MAMOGRAFÍA DIGITALIZADA BILATERAL CRÁNEO-CAUDAL Y MEDIO LATERAL OBLÍCUAS
No se observan alteraciones cutáneas ni del pezón.
Las mamas están compuestas por sectores dispersos de densidad fibroglandular (ACR tipo b).
No se visualizan calcificaciones sospechosas de malignidad.
Imágenes nodulares con caracteres ganglionares, en la región pectoaxilar derecha.
En estudio actual, no logramos delimitar imagen nodular densa en mama izquierda, descrita en mamografía anterior.
CONCLUSIÓN Y VALORACIÓN:
- Mamografía dentro de los parámetros normales para la edad de la paciente.
- BI-RADS ® 1 (según la ACR).
RECOMENDACIONES:
- Se sugiere control anual.